Edad: 72 años
Motivo del estudio: Control
Antecedentes familiares: No
Tratamiento hormonal: No
Última menstruación: hace 22 años
Hijos: 2
MAMOGRAFÍA DIGITALIZADA BILATERAL CRÁNEO-CAUDAL Y MEDIO LATERAL OBLÍCUAS
NO SE OBSERVAN ALTERACIONES CUTÁNEAS NI DEL PEZÓN.
LAS MAMAS ESTÁN COMPUESTAS POR SECTORES DISPERSOS DE DENSIDAD FIBROGLANDULAR (MAMAS TIPO B).
NO SE OBSERVAN CALCIFICACIONES SOSPECHOSAS.
SE VISUALIZAN CALCIFICACIONES VASCULARES INCIPIENTES Y PUNTIFORMES AISLADAS EN AMBAS MAMAS.
LAS REGIONES PECTOAXILARES ABARCADAS SE PRESENTAN LIBRES.
CONCLUSIÓN:
- CALIFICACIONES CON CARACTERES BENIGNOS EN AMBAS MAMAS.
- BI-RADS 2 (Según la ACR).
RECOMENDACIONES:
- SE SUGIERE CONTROL MAMOGRÁFICO ANUAL.